Edad: 51 años
Motivo: Primer control mamográfico
Historia familiar: Tía(s)
Terapia hormonal: ACI
Número de hijos: 2

MAMOGRAFÍA DIGITALIZADA BILATERAL CRÁNEO-CAUDAL Y MEDIO LATERAL OBLÍCUAS
No se observan alteraciones cutáneas ni del pezón.
Las mamas se presentan heterogéneamente densas que podría ocultar algunos nódulos pequeños (ACR tipo c).
En ambas mamas impresionan algunas áreas de asimetrías, de aspecto nodular, las cuales requerirán de evaluación complementaria.
Se evidencian calcificaciones vasculares incipientes en ambas mamas.
No se visualizan calcificaciones sospechosas de malignidad.
Imagen nodular con carácter ganglionar, en la región pectoaxilar izquierda.
No se cuenta con estudios previos para informe comparativo.
CONCLUSIÓN Y VALORACIÓN:
- Mamas con áreas densas.
- Asimetrías nodulares bilaterales.
- Calcificaciones con caracteres benignos en ambas mamas.
- BI-RADS ® 0 (según la ACR). Requerirá de estudio complementario.
RECOMENDACIONES:
- Se sugiere ecografía mamaria para posterior recategorización.